Edad: 43 años
Indicación: Cirugía de mama derecha por Cancer
Historia familiar: No
Terapia hormonal: No
Última menstruación: este mes
Número de hijos: 1
MAMOGRAFÍA DIGITALIZADA BILATERAL CRÁNEO-CAUDAL Y MEDIO LATERAL OBLÍCUAS
Mamas asimétricas, siendo la de menor tamaño la del lado derecho.
Las mamas se presentan heterogéneamente densas que podría ocultar algunos nódulos pequeños (mamas tipo c).
Se observa retracción cutánea con áreas de distorsión parenquimatosa en la mama derecha, a correlacionar con antecedente quirúrgico.
No se observan calcificaciones sospechosas.
Se visualizan calcificaciones anulares difusas en la mama izquierda.
Imágenes nodulares con caracteres ganglionares en la región pectoaxilar izquierda.
CONCLUSIÓN:
- Mamas con áreas densas.
- Áreas de distorsión parenquimatosa en la mama derecha, en probable relación a cambios posquirúrgicos.
- Calcificaciones con caracteres benignos en la mama izquierda.
Ecografía mamaria previa informa quistes mamarios bilaterales y GLI izquierdo.
- Bi-rads 2 (según la ACR).
RECOMENDACIONES:
- Se sugiere correlación con ecografía mamaria actualizada y controles según criterio del médico tratante.